Edad: 65 años
Indicación: Cicatriz en mama izquierda
Antecedentes familiares: No
Tratamiento hormonal: No
Última menstruación: hace 20 años
Número de hijos: 2

MAMOGRAFÍA DIGITAL BILATERAL CRÁNEO-CAUDAL Y MEDIO LATERAL OBLÍCUAS
NO SE OBSERVAN ALTERACIONES CUTÁNEAS NI DEL MAMELÓN.
LAS MAMAS SE PRESENTAN HETEROGÉNEAMENTE DENSAS QUE PODRÍA OCULTAR ALGUNOS NÓDULOS PEQUEÑOS (MAMAS TIPO C).
EN AMBAS MAMAS IMPRESIONAN ALGUNAS OPACIDADES NODULARES OVALADAS, ISODENSAS Y DE MÁRGENES OSCURECIDOS, QUE MIDEN ENTRE 3 Y 6 MM DE DIÁMETRO MAYOR.
NO SE OBSERVAN CALCIFICACIONES SOSPECHOSAS.
SE VISUALIZAN CALCIFICACIONES VASCULARES INCIPIENTES Y PUNTIFORMES AISLADAS EN AMBAS MAMAS.
IMÁGENES NODULARES CON CARACTERES GANGLIONARES EN AMBAS REGIONES PECTOAXILARES.
SIN CAMBIOS SIGNIFICATIVOS CON RESPECTO A MAMOGRAFÍA ANTERIOR REALIZADA EL 17-09-19 EN ESTE MISMO SERVICIO.
CONCLUSIÓN:
- MAMAS CON ÁREAS DENSAS.
- OPACIDADES NODULARES DE NATURALEZA A DETERMINAR EN AMBAS MAMAS.
- CALCIFICACIONES CON CARACTERES BENIGNOS EN AMBAS MAMAS.
- BI-RADS 0 (Según la ACR). Requerirá de estudio complementario.
RECOMENDACIONES:
- SE SUGIERE ECOGRAFÍA MAMARIA PARA POSTERIOR RECATEGORIZACIÓN.